Edad: 47 años
Motivo del estudio: Control
Historia familiar: Prima(s)
Tratamiento hormonal: No
Última menstruación: este mes
Hijos: 2

MAMOGRAFÍA DIGITAL BILATERAL CRÁNEO-CAUDAL Y MEDIO LATERAL OBLÍCUAS
NO SE OBSERVAN ALTERACIONES CUTÁNEAS NI DEL MAMELÓN.
LAS MAMAS ESTÁN COMPUESTAS POR SECTORES DISPERSOS DE DENSIDAD FIBROGLANDULAR (MAMAS TIPO B).
EN EL CSE, PLANO POSTERIOR DE AMBAS, SE VISUALIZAN DOS PEQUEÑAS IMÁGENES NODULARES REDONDEADAS, ISODENSAS, CIRCUNSCRITAS, LA DEL LADO DERECHO MIDE 4 MM Y LA DEL LADO IZQUIERDO 3 MM DE DIÁMETRO, CON CARACTERES DE GANGLIOS LINFÁTICOS INTRAMAMARIOS.
NO SE OBSERVAN CALCIFICACIONES SOSPECHOSAS.
SE EVIDENCIAN CALCIFICACIONES PUNTIFORMES AISLADAS EN AMBAS MAMAS.
LAS REGIONES PECTOAXILARES ABARCADAS SE PRESENTAN LIBRES.
SIN CAMBIOS SIGNIFICATIVOS CON RESPECTO A MAMOGRAFÍAS ANTERIORES REALIZADAS EN EL 2019 Y 2020 EN ESTE MISMO SERVICIO.
CONCLUSIÓN:
- IMÁGENES NODULARES CON CARACTERES DE GLI EN AMBAS MAMAS.
- CALCIFICACIONES CON CARACTERES BENIGNOS EN AMBAS MAMAS.
- BI-RADS 2 (Según la ACR).
RECOMENDACIONES:
- SE SUGIERE CONTROL MAMOGRÁFICO ANUAL.